Edad: 44 años
Motivo: Control
Antecedentes familiares: Tía(s)
Tratamiento hormonal: No
FUM: hace 10 meses
Número de hijos: 3
MAMOGRAFÍA DIGITAL BILATERAL CRÁNEO-CAUDAL Y MEDIO LATERAL OBLÍCUAS
NO SE OBSERVAN ALTERACIONES CUTÁNEAS NI DEL MAMELÓN.
LAS MAMAS SE PRESENTAN HETEROGÉNEAMENTE DENSAS QUE PODRÍA OCULTAR ALGUNOS NÓDULOS PEQUEÑOS (MAMAS TIPO C).
NO SE OBSERVAN CALCIFICACIONES SOSPECHOSAS.
IMÁGENES NODULARES CON CARACTERES GANGLIONARES EN AMBAS REGIONES PECTOAXILARES.
CONCLUSIÓN:
- MAMAS CON ÁREAS DENSAS.
- BI-RADS 1 (Según la ACR).
RECOMENDACIONES:
- SE SUGIERE CORRELACIÓN CON ECOGRAFÍA MAMARIA DEBIDO AL PATRÓN MAMOGRÁFICO.